EDAD: 30 años
INDICACIÓN: Mastalgia izquierda
HISTORIA FAMILIAR: No
TERAPIA HORMONAL: ACI
ÚLTIMA MENSTRUACIÓN: el mes pasado

MAMOGRAFÍA DIGITALIZADA BILATERAL CRÁNEO-CAUDAL Y MEDIO LATERAL OBLÍCUAS
No se observan alteraciones cutáneas ni del pezón.
Las mamas se presentan heterogéneamente densas que podría ocultar algunos nódulos pequeños (ACR tipo c).
Se evidencia una calcificación redondeada aislada en la mama izquierda.
No se visualizan calcificaciones sospechosas de malignidad.
Las regiones pectoaxilares abarcadas se presentan libres.
No se cuenta con estudios previos para informe comparativo.
IMPRESIÓN DIAGNOSTICA Y VALORACIÓN:
- Mamas con áreas densas.
- Calcificación con carácter benigno en la mama izquierda.
- BI-RADS ® 2 (según la ACR).
RECOMENDACIONES:
- Se sugiere correlación con ecografía mamaria debido al patrón mamográfico y controles según criterio del médico tratante.